Edad: 62 años
Motivo: Control
Antecedentes familiares: Madre
Tratamiento hormonal: No
FUM: hace 14 años
Hijos: 0

MAMOGRAFÍA DIGITAL BILATERAL CRÁNEO-CAUDAL Y MEDIO LATERAL OBLÍCUAS
NO SE OBSERVAN ALTERACIONES CUTÁNEAS NI DEL MAMELÓN.-
LAS MAMAS SE PRESENTAN HETEROGÉNEAMENTE DENSAS QUE PODRÍA OCULTAR ALGUNOS NÓDULOS PEQUEÑOS (MAMAS TIPO C).-
NO SE OBSERVAN  CALCIFICACIONES SOSPECHOSAS.-
SE VISUALIZAN CALCIFICACIONES VACULARES INCIPIENTES Y PUNTIFORMES AISLADAS EN AMBAS MAMAS.-
LAS REGIONES PECTOAXILARES ABARCADAS SE PRESENTAN LIBRES.-
SIN CAMBIOS SIGNIFICATIVOS CON RESPECTO A MAMOGRAFÍAS ANTERIORES REALIZADAS EN EL 2015, 2016, 2017, 2018 Y 2019.-
CONCLUSIÓN:
- MAMAS CON ÁREAS DENSAS.-
- CALCIFICACIONES CON CARACTERES BENIGNOS EN AMBAS MAMAS.-
- BI-RADS 2 (Según la ACR).-
RECOMENDACIONES:
- SE SUGIERE CORRELACIÓN CON ECOGRAFÍA MAMARIA DEBIDO AL PATRÓN MAMOGRÁFICO.